Edad: 51 años
Indicación: Nódulos mamarios bilaterales
Historia familiar: No
Terapia hormonal: No
Última menstruación: hace 3 años
Hijos: 3

MAMOGRAFÍA DIGITAL BILATERAL CRÁNEO-CAUDAL Y MEDIO LATERAL OBLÍCUAS
No se observan alteraciones cutáneas ni del pezón.
Las mamas se presentan heterogéneamente densas que podrían ocultar algunos nódulos pequeños (ACR tipo c).
En la incidencia MLO, unión de cuadrantes, plano medio de la mama izquierda, impresiona un área de asimetría, de aspecto nodular, de aproximadamente 13 mm de diámetro, no descrita en mamografía anterior. Adyacente a la misma, en el CII, se observa una pequeña imagen nodular, ovalada, isodensa, circunscrita, de 5 mm de diámetro mayor.
No se visualizan calcificaciones sospechosas de malignidad.
Se evidencian calcificaciones puntiformes aisladas en ambas mamas.
Pequeña imagen nodular con carácter ganglionar, en la región pectoaxilar izquierda.
IMPRESIÓN DIAGNÓSTICA Y VALORACIÓN:
- Mamas con áreas densas.
- Área de asimetría de aspecto nodular en la mama izquierda.
- Imagen nodular en mama izquierda.
- Calcificaciones con caracteres benignos en ambas mamas.
Ecografía mamaria previa informa quistes simples en ambas mamas y nódulo probablemente benigno en la mama izquierda. BI-RADS ® 3 (según la ACR).
RECOMENDACIONES:
- Se sugiere control semestral.